Edad: 42 años
Motivo del estudio: Traumatismo de mama derecha hace 8 días
Historia familiar: No
Tratamiento hormonal: Si
FUM: este mes
Hijos: 2

MAMOGRAFÍA DIGITALIZADA BILATERAL CRÁNEO-CAUDAL Y MEDIO LATERAL OBLÍCUAS
Las mamas están compuestas por sectores dispersos de densidad fibroglandular (ACR tipo b).
En la región retroareolar de la mama derecha, impresiona un área de asimetría focal, la cual requerirá de evaluación complementaria.
No se visualizan calcificaciones sospechosas de malignidad.
Imágenes nodulares con caracteres ganglionares en ambas regiones pectoaxilares, uno de ellos, ubicado en el lado derecho, impresiona de densidad aumentada y morfología alterada
No se cuenta con estudios previos para informe comparativo.
CONCLUSIÓN Y VALORACIÓN:
- Área de asimetría focal en mama derecha.
- BI-RADS ® 0 (según la ACR).
RECOMENDACIONES:
- Se sugiere ecografía mamaria para posterior recategorización.